Edad: 62 años
Motivo del estudio: Control
Historia familiar: No
Tratamiento hormonal: No
FUM: hace 12 años
Hijos: 1

MAMOGRAFÍA DIGITAL BILATERAL CRÁNEO-CAUDAL Y MEDIO LATERAL OBLÍCUAS
NO SE OBSERVAN ALTERACIONES CUTÁNEAS NI DEL MAMELÓN.
LAS MAMAS ESTÁN COMPUESTAS POR TEJIDO ADIPOSO CASI EN SU TOTALIDAD (MAMAS TIPO A).
NO SE OBSERVAN CALCIFICACIONES SOSPECHOSAS.
IMÁGENES NODULARES CON CARACTERES GANGLIONARES DE ASPECTO HABITUAL, EN AMBAS REGIONES PECTOAXILARES.
SIN CAMBIOS SIGNIFICATIVOS CON RESPECTO A MAMOGRAFÍAS ANTERIORES REALIZADAS EN EL 2017, 2018 Y 2019 EN ESTE MISMO SERVICIO.
CONCLUSIÓN:
- MAMOGRAFÍA DENTRO DE LOS PARÁMETROS NORMALES PARA LA EDAD DE LA PACIENTE.
- BI-RADS 1 (Según la ACR).
RECOMENDACIONES:
- SE SUGIERE CONTROL ANUAL.